Edad: 40 años
Motivo del estudio: Control
Antecedentes familiares: No
Tratamiento hormonal: No
Última menstruación: este mes
Hijos: 1

MAMOGRAFÍA DIGITALIZADA BILATERAL CRÁNEO-CAUDAL Y MEDIO LATERAL OBLÍCUAS
No se observan alteraciones cutáneas ni del pezón.
Las mamas se presentan heterogéneamente densas que podría ocultar algunos nódulos pequeños (mamas tipo c).
No se observan calcificaciones sospechosas.
Imágenes nodulares con caracteres ganglionares en ambas regiones pectoaxilares.
CONCLUSIÓN:
- Mamas con áreas densas.
Ecografía mamaria anterior informa formaciones quísticas simples en ambas mamas.
- Bi-rads 2 (según la ACR).
RECOMENDACIONES:
- Se sugiere control anual.